Edad: 67 años
Indicación: Control
Historia familiar: Madre
Tratamiento hormonal: No
Última menstruación: hace 13 años
Número de hijos: 4

MAMOGRAFÍA DIGITALIZADA BILATERAL CRÁNEO-CAUDAL Y MEDIO LATERAL OBLÍCUAS
No se observan alteraciones cutáneas ni del pezón.
Las mamas están compuestas por sectores dispersos de densidad fibroglandular (ACR tipo b).
En ambas mamas impresionan algunas asimetrías de aspecto nodular, no delimitadas en mamografía anterior y las cuales requerirán de evaluación complementaria.
No se visualizan calcificaciones sospechosas de malignidad.
Se evidencian calcificaciones vasculares y redondeadas aisladas en ambas mamas.
Imágenes nodulares con caracteres ganglionares en la región pectoaxilar derecha.
CONCLUSIÓN Y VALORACIÓN:
- Asimetrías nodulares en ambas mamas.
- Calcificaciones con caracteres benignos en ambas mamas.
- BI-RADS ® 0 (según la ACR).
RECOMENDACIONES:
- Se sugiere correlación con ecografía mamaria para posterior recategorización.